Edad: 44 años
Indicación: Control
Antecedentes familiares: Tía(s)
Terapia hormonal: No
FUM: este mes
Número de hijos: 3
MAMOGRAFÍA DIGITALIZADA BILATERAL CRÁNEO-CAUDAL Y MEDIO LATERAL OBLÍCUAS
No se observan alteraciones cutáneas ni del pezón.
Las mamas se presentan heterogéneamente densas que podría ocultar algunos nódulos pequeños (ACR tipo c).
En ambas mamas impresionan algunas áreas de asimetrías, de aspecto nodular, las cuales requerirán de evaluación complementaria.
Se evidencian calcificaciones puntiformes aisladas en ambas mamas.
No se visualizan calcificaciones sospechosas de malignidad.
Imágenes nodulares con caracteres ganglionares, en la región pectoaxilar derecha.
Sin cambios significativos con respecto a mamografía anterior.
CONCLUSIÓN Y VALORACIÓN:
- Mamas con áreas densas.
- Asimetrías nodulares en ambas mamas.
- Calcificaciones con caracteres benignos en ambas mamas.
- BI-RADS ® 0 (según la ACR).
RECOMENDACIONES:
- Se sugiere correlación con ecografía mamaria para posterior recategorización.